Edad: 41 años
Motivo del estudio: Primer control mamográfico
Antecedentes familiares: No
Terapia hormonal: No
Última menstruación: este mes
Número de hijos: 0

MAMOGRAFÍA DIGITALIZADA BILATERAL CRÁNEO-CAUDAL Y MEDIO LATERAL OBLÍCUAS
No se observan alteraciones cutáneas ni del pezón.
Las mamas son muy densas, lo que disminuye la sensibilidad mamográfica (ACR tipo d).
En la incidencia MLO, región superior, plano medio de la mama derecha, se visualizan calcificaciones con tendencia a la agrupación, las cuales requerirán de incidencias complementarias magnificadas.
Imágenes nodulares con caracteres ganglionares en ambas regiones pectoaxilares.
No se cuenta con estudios anteriores para informe comparativo.
CONCLUSIÓN Y VALORACIÓN:
- Mamas densas.
- Calcificaciones con tendencia a la agrupación en la mama derecha.
- BI-RADS ® 0 (según la ACR). Requerirá de estudios complementarios.
RECOMENDACIONES:
- Se sugiere correlación con ecografía mamaria debido al patrón mamográfico e incidencias con magnificación de la mama derecha, para mejor caracterización de las calcificaciones y posterior recategorización.